EDAD: 82 años
MOTIVO: Mastectomía derecha – Control
HISTORIA FAMILIAR: Madre
TERAPIA HORMONAL: No
ÚLTIMA MENSTRUACIÓN: hace 49 años
HIJOS: 0

MAMOGRAFÍA DIGITALIZADA IZQUIERDA CRÁNEO-CAUDAL, MEDIO LATERAL OBLÍCUA Y LATERAL ESTRICTA
NO SE OBSERVAN ALTERACIONES CUTÁNEAS NI DEL PEZÓN.
LA MAMA ESTÁ COMPUESTA POR SECTORES DISPERSOS DE DENSIDAD FIBROGLANDULAR (MAMA TIPO B).
NO SE OBSERVAN CALCIFICACIONES SOSPECHOSAS.
SE VISUALIZAN CALCIFICACIONES REDONDEADAS AISLADAS.
IMÁGENES NODULARES CON CARACTERES GANGLIONARES EN LA REGIÓN PECTOAXILAR.
CONCLUSIÓN:
- CALCIFICACIONES CON CARACTERES BENIGNOS.
- BI-RADS 2 (Según la ACR).
RECOMENDACIONES:
- SUGERIMOS CONTROLES SEGÚN CRITERIO DEL MÉDICO TRATANTE.